Edad: 63 años
Indicación: Mastalgia izquierda - Control
Historia familiar: No
Terapia hormonal: No
FUM: hace 15 años
Número de hijos: 5
MAMOGRAFÍA DIGITALIZADA BILATERAL CRÁNEO-CAUDAL Y MEDIO LATERAL OBLÍCUAS
No se observan alteraciones cutáneas ni del pezón.
Las mamas están compuestas por tejido adiposo casi en su totalidad (mamas tipo a).
En el CSE, plano medio de la mama izquierda, se visualiza una imagen nodular ovalada, isodensa, circunscrita, de 9 mm de diámetro mayor.
No se observan calcificaciones sospechosas.
Se evidencian calcificaciones vasculares incipientes y redondeadas aisladas en ambas mamas y una anular en la mama izquierda.
Imágenes nodulares con caracteres ganglionares en ambas regiones pectoaxilares.
CONCLUSIÓN:
- Imagen nodular de naturaleza a determinar en la mama izquierda.
- Calcificaciones con caracteres benignos en ambas mamas.
- Bi-rads 0 (según la ACR). Requerirá de estudio complementario.
RECOMENDACIONES:
- Se sugiere ecografía mamaria para posterior recategorización.